Edad: 50 años
Indicación: Control
Antecedentes familiares: No
Terapia hormonal: No
FUM: el mes pasado
Hijos: 3

MAMOGRAFÍA DIGITALIZADA BILATERAL CRÁNEO-CAUDAL Y MEDIO LATERAL OBLÍCUAS
Las mamas son muy densas, lo que disminuye la sensibilidad mamográfica (ACR tipo d).
En la incidencia MLO, unión de cuadrantes, plano medio-posterior de la mama derecha, impresiona un área de asimetría, de aspecto nodular, la cual requerirá de evaluación complementaria.
Impresiona además en la mama derecha, ligero engrosamiento cutáneo y trabecular difuso, en probable relación a edema, a correlacionar con antecedente de la paciente.
Se evidencian calcificaciones vasculares incipientes y puntiformes aisladas en ambas mamas.
No se observan calcificaciones sospechosas de malignidad.
Imagen nodular, visualizado parcialmente, en la región pectoaxilar derecha.
No se cuenta con estudios previos para informe comparativo.
IMPRESIÓN DIAGNÓSTICA Y VALORACIÓN:
- Mamas densas.
- Asimetría nodular en mama derecha.
- Calcificaciones con caracteres benignos en ambas mamas.
- BI-RADS ® 0 (según la ACR). Requerirá de estudio complementario.
RECOMENDACIONES:
- Se sugiere ecografía mamaria para posterior recategorización.